Edad: 62 años
Motivo del estudio: Control
Historia familiar: No
Tratamiento hormonal: No
Última menstruación: hace 27 años
Hijos: 4

MAMOGRAFÍA DIGITALIZADA BILATERAL CRÁNEO-CAUDAL Y MEDIO LATERAL OBLÍCUAS
No se observan alteraciones cutáneas ni del pezón.
Las mamas están compuestas por sectores dispersos de densidad fibroglandular (ACR tipo b).
En el CSE, plano posterior de la mama derecha, se visualiza una imagen nodular redondeada, isodensa, circunscrita, de 5 mm de diámetro, con caracteres de ganglio linfático intramamario.
Se evidencian calcificaciones vasculares incipientes en ambas mamas.
No se visualizan calcificaciones sospechosas de malignidad.
Imágenes nodulares con caracteres ganglionares en ambas regiones pectoaxilares.
No se cuenta con estudios previos para informe comparativo.
CONCLUSIÓN Y VALORACIÓN:
- Imagen nodular con carácter de GLI en la mama derecha.
- Calcificaciones con caracteres benignos en ambas mamas.
- BI-RADS ® 2 (según la ACR).
RECOMENDACIONES:
- Se sugiere control mamográfico anual.